Edad: 49 años
Indicación: Control
Historia familiar: No
Terapia hormonal: No
Última menstruación: hace más de 1 año
Hijos: 0

MAMOGRAFÍA DIGITAL BILATERAL CRÁNEO-CAUDAL Y MEDIO LATERAL OBLÍCUAS
NO SE OBSERVAN ALTERACIONES CUTÁNEAS NI DEL MAMELÓN.
LAS MAMAS ESTÁN COMPUESTAS POR SECTORES DISPERSOS DE DENSIDAD FIBROGLANDULAR (MAMAS TIPO B).
EN EL CSE, PLANO MEDIO DE LA MAMA DERECHA, SE VISUALIZA UNA IMAGEN NODULAR OVALADA, ISODENSA, CIRCUNSCRITA, DE 5 MM DE DIÁMETRO MAYOR, CON CARACTERES DE GANGLIO LINFÁTICO INTRAMAMARIO.
NO SE OBSERVAN CALCIFICACIONES SOSPECHOSAS.
SE EVIDENCIAN CALCIFICACIONES PUNTIFORMES AISLADAS EN AMBAS MAMAS.
IMÁGENES NODULARES CON CARACTERES GANGLIONARES EN AMBAS REGIONES PECTOAXILARES.
SIN CAMBIOS SIGNIFICATIVOS CON RESPECTO A MAMOGRAFÍAS ANTERIORES REALIZADAS EN EL 2019 Y 2021 EN ESTE MISMO SERVICIO.
CONCLUSIÓN:
- IMAGEN NODULAR CON CARÁCTER DE GLI EN MAMA DERECHA.
- CALCIFICACIONES CON CARACTERES BENIGNOS EN AMBAS MAMAS.
- BI-RADS 2 (Según la ACR).
RECOMENDACIONES:
- SE SUGIERE CORRELACIÓN CON ECOGRAFÍA MAMARIA Y CONTROL MAMOGRÁFICO ANUAL.